Edad: 53 años
Indicación: Control
Antecedentes familiares: No
Terapia hormonal: No
Última menstruación: hace 1 año
Hijos: 0
MAMOGRAFÍA DIGITALIZADA BILATERAL CRÁNEO-CAUDAL Y MEDIO LATERAL OBLÍCUAS
No se observan alteraciones cutáneas ni del pezón.
Las mamas están compuestas por sectores dispersos de densidad fibroglandular (ACR tipo b).
En ambas regiones retroareolares, se visualizan dos imágenes nodulares ovaladas, isodensas, circunscritas, la del lado derecho mide 5 mm y la del izquierdo 6 mm de diámetro mayor, ya delimitadas en mamografía anterior.
En el CSE, plano posterior de la mama derecha, impresiona un área de asimetría focal, la cual podría corresponder a una superposición estromal.
No se observan calcificaciones sospechosas.
Se evidencian calcificaciones puntiformes aisladas en ambas mamas.
Imágenes nodulares con caracteres ganglionares, en ambas regiones pectoaxilares.
CONCLUSIÓN:
- Imágenes nodulares de naturaleza a determinar en ambas mamas.
- Área de asimetría focal en mama derecha, sin traducción ecográfica.
- Calcificaciones con caracteres benignos en ambas mamas.
Ecografía mamaria realizada en la fecha de hoy informa quiste simple en mama izquierda.
- BI-RADS ® 2 (según la ACR).
RECOMENDACIONES:
- Se sugiere control anual.